Edad: 36 años
Motivo del estudio: Primer control
Antecedentes familiares: No
Terapia hormonal: No
FUM: este mes
Número de hijos: 0

MAMOGRAFÍA DIGITAL BILATERAL CRÁNEO-CAUDAL Y MEDIO LATERAL OBLÍCUAS
NO SE OBSERVAN ALTERACIONES CUTÁNEAS NI DEL MAMELÓN.-
LAS MAMAS ESTÁN COMPUESTAS POR SECTORES DISPERSOS DE DENSIDAD FIBROGLANDULAR (MAMAS TIPO B).
NO SE OBSERVAN CALCIFICACIONES SOSPECHOSAS.-
SE VISUALIZAN CALCIFICACIONES PUNTIFORMES AISLADAS EN AMBAS MAMAS.
IMÁGENES NODULARES CON CARACTERES GANGLIONARES EN AMBAS REGIONES PECTOAXILARES.-
CONCLUSIÓN:
- CALCIFICACIONES CON CARACTERES BENIGNOS EN AMBAS MAMAS.-
- BI-RADS 2 (Según la ACR).
RECOMENDACIONES:
- SE SUGIERE CORRELACIÓN CON ECOGRAFÍA MAMARIA Y CONTROLES SEGÚN CRITERIO DEL MÉDICO TRATANTE.-